Edad: 59 años
Motivo: Control
Historia familiar: No
Terapia hormonal: No
Última menstruación: hace 9 años
Hijos: 2

MAMOGRAFÍA DIGITALIZADA BILATERAL CRÁNEO-CAUDAL Y MEDIO LATERAL OBLÍCUAS
No se observan alteraciones cutáneas ni del pezón.
Las mamas están compuestas por sectores dispersos de densidad fibroglandular (ACR tipo b).
Se evidencian calcificaciones puntiformes aisladas en ambas mamas.
No se visualizan calcificaciones sospechosas de malignidad.
En región pectoaxilar derecha impresiona estroma mamario escaso, compatible con mama supernumeraria Tipo IV (clasificación de Kajava).
Imágenes nodulares con caracteres ganglionares en la región pectoaxilar derecha.
Sin cambios significativos con respecto a mamografías anteriores.
CONCLUSIÓN Y VALORACIÓN:
- Calcificaciones con caracteres benignos en ambas mamas.
- Imagen sugerente de mama axilar derecha.
- BI-RADS ® 2 (según la ACR).
RECOMENDACIONES:
- Se sugiere correlación con ecografía mamaria y control mamográfico anual.